Edad: 41 años
Motivo: Control
Historia familiar: No
Tratamiento hormonal: No
FUM: el mes pasado
Hijos: 3

MAMOGRAFÍA DIGITAL BILATERAL CRÁNEO-CAUDAL Y MEDIO LATERAL OBLÍCUAS
NO SE OBSERVAN ALTERACIONES CUTÁNEAS NI DEL MAMELÓN.
LAS MAMAS SE PRESENTAN HETEROGÉNEAMENTE DENSAS QUE PODRÍAN OCULTAR ALGUNOS NÓDULOS PEQUEÑOS (MAMAS TIPO C).
EN AMBAS MAMAS IMPRESIONAN ALGUNAS OPACIDADES NODULARES OVALADAS, ISODENSAS Y DE MÁRGENES OSCURECIDOS, QUE MIDEN ENTRE 4 Y 6 MM DE DIÁMETRO MAYOR.
NO SE OBSERVAN CALCIFICACIONES SOSPECHOSAS.
SE EVIDENCIAN CALCIFICACIONES PUNTIFORMES AISLADAS EN AMBAS MAMAS.
IMÁGENES NODULARES CON CARACTERES GANGLIONARES EN AMBAS REGIONES PECTOAXILARES.
SIN CAMBIOS SIGNIFICATIVOS CON RESPECTO A MAMOGRAFÍA ANTERIOR REALIZADA EN FECHA  14-10-21 EN ESTE MISMO SERVICIO.
CONCLUSIÓN:
-   MAMAS CON ÁREAS DENSAS.
-   CALCIFICACIONES CON CARACTERES BENIGNOS EN AMBAS MAMAS.
- OPACIDADES NODULARES EN AMBAS MAMAS, LAS CUALES SEGÚN ECOGRAFÍA MAMARIA PRACTICADA EL 28-09-21 CORRESPONDERÍAN A FORMACIONES QUÍSTICAS.
-  BI-RADS 2 (Según la ACR).
RECOMENDACIONES:
- SE SUGIERE CONTROLES SEGÚN CRITERIO DEL MÉDICO TRATANTE.